Edad: 61 años
Motivo del estudio: Control
Historia familiar: No
Terapia hormonal: No
Última menstruación: hace 11 años
Número de hijos: 4
MAMOGRAFÍA DIGITALIZADA BILATERAL CRÁNEO-CAUDAL Y MEDIO LATERAL OBLÍCUAS
NO SE OBSERVAN ALTERACIONES CUTÁNEAS NI DEL PEZÓN.
LAS MAMAS ESTÁN COMPUESTAS POR TEJIDO ADIPOSO CASI EN SU TOTALIDAD (TIPO A).
NO SE OBSERVAN CALCIFICACIONES SOSPECHOSAS.
SE EVIDENCIAN CALCIFICACIONES VASCULARES INCIPIENTES Y PUNTIFORMES AISLADAS EN AMBAS MAMAS.
IMÁGENES NODULARES CON CARACTERES GANGLIONARES, EN AMBAS REGIONES PECTOAXILARES.
SIN CAMBIOS SIGNIFICATIVOS CON RESPECTO A MAMOGRAFÍA ANTERIOR.
CONCLUSIÓN:
- CALCIFICACIONES CON CARACTERES BENIGNOS EN AMBAS MAMAS.
- BI-RADS 2 (Según la ACR).
RECOMENDACIONES:
- SE SUGIERE CONTROL MAMOGRÁFICO ANUAL.